Edad: 57 años
Motivo: Control
Historia familiar: Hermana(s)
Terapia hormonal: No
Última menstruación: hace 10 años
Número de hijos: 6

MAMOGRAFÍA DIGITALIZADA BILATERAL CRÁNEO-CAUDAL Y MEDIO LATERAL OBLÍCUAS
No se observan alteraciones cutáneas ni del pezón.
Las mamas están compuestas por sectores dispersos de densidad fibroglandular, observándose mayor confluencia estromal en ambas regiones retroareolares (ACR tipo b).
Se evidencian calcificaciones vasculares incipientes en ambas mamas y una calcificación anular aislada en la mama izquierda.
No se visualizan calcificaciones sospechosas de malignidad.
Imagen nodular con carácter ganglionar, en la región pectoaxilar derecha.
No se cuenta con estudios previos para informe comparativo.
CONCLUSIÓN:
- Calcificaciones con caracteres benignos en ambas mamas.
- BI-RADS ® 2 (según la ACR).
RECOMENDACIONES:
- Se sugiere control anual.